Edad: 42 años
Motivo: Control
Antecedentes familiares: Hermana(s)
Tratamiento hormonal: No
FUM: este mes
Hijos: 3

MAMOGRAFÍA DIGITAL BILATERAL CRÁNEO-CAUDAL Y MEDIO LATERAL OBLÍCUAS
NO SE OBSERVAN ALTERACIONES CUTÁNEAS NI DEL PEZÓN.
LAS MAMAS SON MUY DENSAS, LO QUE DISMINUYE LA SENSIBILIDAD MAMOGRÁFICA (MAMAS TIPO D).
NO SE OBSERVAN CALCIFICACIONES SOSPECHOSAS.
SE VISUALIZAN CALCIFICACIONES PUNTIFORMES AISLADAS EN AMBAS MAMAS.
LAS REGIONES PECTOAXILARES ABARCADAS SE PRESENTAN LIBRES.
SIN CAMBIOS SIGNIFICATIVOS CON RESPECTO A MAMOGRAFÍAS ANTERIORES.
CONCLUSIÓN:
- MAMAS DENSAS.
- CALCIFICACIONES CON CARACTERES BENIGNOS EN AMBAS MAMAS.
- BI-RADS 2 (Según la ACR).
RECOMENDACIONES:
- SE SUGIERE CORRELACIÓN CON ECOGRAFÍA MAMARIA DEBIDO AL PATRÓN MAMOGRÁFICO.